Edad: 58 años
Motivo: Cancer de colon
Antecedentes familiares: No
Tratamiento hormonal: No
FUM: hace 16 años
Número de hijos: 4

MAMOGRAFÍA DIGITALIZADA BILATERAL CRÁNEO-CAUDAL Y MEDIO LATERAL OBLÍCUAS
No se observan alteraciones cutáneas ni del pezón.
Las mamas están compuestas por tejido adiposo casi en su totalidad (ACR tipo a).
No se logra apreciar nódulos, asimetrías ni distorsión de la arquitectura parenquimatosa.
No se visualizan calcificaciones sospechosas de malignidad.
Se evidencian calcificaciones puntiformes aisladas en ambas mamas.
Imágenes nodulares con caracteres ganglionares en ambas regiones pectoaxilares.
Sin cambios significativos con respecto a mamografía anterior.
Ecografía mamaria previa informa mamas ecográficamente normales.
CONCLUSIÓN Y VALORACIÓN:
- Calcificaciones con caracteres benignos en ambas mamas.
- BI-RADS ® 2 (según la ACR).
RECOMENDACIONES:
- Se sugiere control anual.